Edad: 58 años
Motivo: Control
Historia familiar: Madre
Terapia hormonal: No
Última menstruación: el mes pasado
Número de hijos: 1

MAMOGRAFÍA DIGITAL BILATERAL CRÁNEO-CAUDAL Y MEDIO LATERAL OBLÍCUAS
NO SE OBSERVAN ALTERACIONES CUTÁNEAS NI DEL MAMELÓN.
LAS MAMAS SON MUY DENSAS, LO QUE DISMINUYE LA SENSIBILIDAD MAMOGRÁFICA (TIPO D).
NO SE OBSERVAN CALCIFICACIONES SOSPECHOSAS.
SE VISUALIZAN CALCIFICACIONES PUNTIFORMES AISLADAS EN AMBAS MAMAS.
IMÁGENES NODULARES CON CARACTERES GANGLIONARES EN AMBAS REGIONES PECTOAXILARES.
SIN CAMBIOS SIGNIFICATIVOS CON RESPECTO A MAMOGRAFÍAS ANTERIORES REALIZADAS EN EL 2019 Y 2020 EN ESTE MISMO SERVICIO.
CONCLUSIÓN:
- MAMAS DENSAS.
- CALCIFICACIONES CON CARACTERES BENIGNOS EN AMBAS MAMAS.
- BI-RADS 0 (Según la ACR).
RECOMENDACIONES:
- SE SUGIERE ECOGRAFÍA MAMARIA DEBIDO AL PATRÓN MAMOGRÁFICO.